Edad: 42 años
Motivo: Control
Historia familiar: No
Tratamiento hormonal: No
FUM: este mes
Número de hijos: 1
MAMOGRAFÍA DIGITAL BILATERAL CRÁNEO-CAUDAL Y MEDIO LATERAL OBLÍCUAS
NO SE OBSERVAN ALTERACIONES CUTÁNEAS NI DEL MAMELÓN.-
LAS MAMAS SE PRESENTAN HETEROGÉNEAMENTE DENSAS QUE PODRÍA OCULTAR ALGUNOS NÓDULOS PEQUEÑOS (MAMAS TIPO C).-
NO SE OBSERVAN  CALCIFICACIONES SOSPECHOSAS.-
IMÁGENES NODULARES CON CARACTERES GANGLIONARES EN AMBAS REGIONES PECTOAXILARES.-
SIN CAMBIOS SIGNIFICATIVOS CON RESPECTO A MAMOGRAFÍA ANTERIOR DE FECHA 14-01-10.
CONCLUSIÓN:
- MAMAS CON ÁREAS DENSAS.-
- BI-RADS 1 (Según la ACR).-
RECOMENDACIONES:
- SE SUGIERE CORRELACIÓN CON ECOGRAFÍA MAMARIA DEBIDO AL PATRÓN MAMOGRÁFICO.-